Edad: 55 años
Indicación: Cirugía conservadora de mama derecha por Cancer
Antecedentes familiares: No
Tratamiento hormonal: No
Última menstruación: hace 9 años
Número de hijos: 4

MAMOGRAFÍA DIGITAL BILATERAL CRÁNEO-CAUDAL Y MEDIO LATERAL OBLÍCUAS
MAMAS ASIMÉTRICAS, SIENDO LA DE MENOR TAMAÑO LA DEL LADO DERECHO.
LAS MAMAS ESTÁN COMPUESTAS POR SECTORES DISPERSOS DE DENSIDAD FIBROGLANDULAR (MAMAS TIPO B).
EN LA MAMA DERECHA SE OBSERVA RETRACCIÓN CUTÁNEA EN LA REGIÓN PRERIAREOLAR Y REGIÓN AXILAR, CON ENGROSAMIENTO CUTÁNEO DIFUSO Y ÁREA DE DISTORSIÓN DE LA ARQUITECTURAL PARENQUIMATOSA EN LA REGIÓN RETROAREOLAR, A CORRELACIONAR CON ANTECEDENTE QUIRÚRGICO DE LA PACIENTE.
NO SE OBSERVAN CALCIFICACIONES SOSPECHOSAS.
SE EVIDENCIAN CALCIFICACIONES PUNTIFORMES AISLADAS EN LA MAMA IZQUIERDA.
IMÁGENES NODULARES CON CARACTERES GANGLIONARES EN LA REGIÓN PECTOAXILAR IZQUIERDA.
SIN CAMBIOS SIGNIFICATIVOS CON RESPECTO A MAMOGRAFÍA ANTERIORES.
CONCLUSIÓN:
- ÁREA DE DISTORSIÓN PARENQUIMATOSA EN MAMA DERECHA EN PROBABLE RELACIÓN A CAMBIOS POSQUIRÚRGICOS.
-  CALCIFICACIONES CON CARACTERES BENIGNOS EN MAMA IZQUIERDA.
- BI-RADS 2 (Según la ACR).
RECOMENDACIONES:
- SE SUGIERE CONTROL MAMOGRÁFICO ANUAL.